Edad: 45 años
Motivo: Nódulos en ambas mamas
Historia familiar: Tía(s)
Tratamiento hormonal: No
Número de hijos: 1
MAMOGRAFÍA DIGITAL BILATERAL CRÁNEO-CAUDAL Y MEDIO LATERAL OBLÍCUAS
LAS MAMAS SON MUY DENSAS, LO QUE DISMINUYE LA SENSIBILIDAD MAMOGRÁFICA (TIPO D).
EN AMBAS MAMAS SE VISUALIZAN ALGUNAS IMÁGENES NODULARES OVALADAS, ISODENSAS Y DE MÁRGENES OSCURECIDOS, LAS DE MEJOR DELIMITACIÓN Y MAYOR TAMAÑO SE UBICAN EN EL CSE, PLANO MEDIO-POSTERIOR DE LA MAMA DERECHA, DE 24 MM Y EN LA UNIÓN DE CUADRANTES SUPERIORES, PLANO POSTERIOR DE LA MAMA IZQUERDA Y MIDE 25 MM DE DIÁMETRO MAYOR.
NO SE OBSERVAN CALCIFICACIONES SOSPECHOSAS.
SE EVIDENCIAN CALCIFICACIONES PUNTIFORMES AISLADAS EN AMBAS MAMAS.
IMÁGENES NODULARES CON CARACTERES GANGLIONARES EN AMBAS REGIONES PECTOAXILARES.
REGIÓN PECTOAXILAR DERECHA LIGERAMENTE PROMINENTE, A EXPENSAS DE TEJIDO ADIPOSO.
SIN CAMBIOS SIGNIFICATIVOS CON RESPECTO A MAMOGRAFÍA ANTERIOR DE FECHA 04-12-20.
CONCLUSIÓN:
- MAMAS DENSAS.
- CALCIFICACIONES CON CARACTERES BENIGNOS EN AMBAS MAMAS.
- IMÁGENES NODULARES EN AMBAS MAMAS, LAS CUALES SEGÚN ECOGRAFÍA MAMARIA REALIZADA EN FECHA 31-10-20 CORRESPONDERÍAN A QUISTES SIMPLES. BI-RADS 2 (Según la ACR).
RECOMENDACIONES:
- SE SUGIERE CORRELACIÓN CON ECOGRAFÍA MAMARIA Y CONTROL MAMOGRÁFICO ANUAL.